Edad: 56 años
Indicación: Control
Historia familiar: No
Terapia hormonal: No
FUM: hace 6 años
Hijos: 3
MAMOGRAFÍA DIGITALIZADA BILATERAL CRÁNEO-CAUDAL Y MEDIO LATERAL OBLÍCUAS
No se observan alteraciones cutáneas ni del pezón.
Las mamas están compuestas por sectores dispersos de densidad fibroglandular (ACR tipo b).
En el CSE, plano medio de la mama izquierda, impresionan al menos dos pequeñas opacidades nodular ovaladas, isodensas y de márgenes oscurecidos, que miden en promedio 5 mm de diámetro mayor cada una (¿ganglios linfáticos intramamarios?).
No se visualizan calcificaciones sospechosas de malignidad.
Se evidencian calcificaciones vasculares incipientes y puntiformes aisladas en ambas mamas.
Imágenes nodulares con caracteres ganglionares en ambas regiones pectoaxilares.
Regiones pectoaxilares ligeramente prominentes, a expensas de tejido adiposo.
No se cuenta con previa para informe comparativo.
CONCLUSIÓN:
- Opacidades nodulares de naturaleza a determinar en la mama izquierda.
- Calcificaciones con caracteres benignos en ambas mamas.
Ecografía mamaria con la que contamos informa mamas ecográficamente normales.
- BI-RADS ® 0 (según la ACR).
RECOMENDACIONES:
- Se sugiere correlación con ecografía mamaria actualizada para posterior recategorización.